Edad: 41 años
Motivo del estudio: Control
Antecedentes familiares: Madre
Terapia hormonal: No
Número de hijos: 2
MAMOGRAFÍA DIGITALIZADA BILATERAL CRÁNEO-CAUDAL Y MEDIO LATERAL OBLÍCUAS
No se observan alteraciones cutáneas ni del pezón.
Las mamas están compuestas por sectores dispersos de densidad fibroglandular (ACR tipo b).
En el CSE, plano medio de la mama derecha, impresiona un área de asimetría focal, ya descrita en mamografía anterior, la cual podría corresponder a una superposición estromal y requerirá de evaluación complementaria.
No se visualizan calcificaciones sospechosas de malignidad.
Imágenes nodulares con caracteres ganglionares en ambas regiones pectoaxilares.
CONCLUSIÓN Y VALORACIÓN:
- Área de asimetría focal en mama derecha.
- BI-RADS ® 0 (según la ACR).
RECOMENDACIONES:
- Se sugiere correlación con ecografía mamaria para posterior recategorización.